Edad: 41 años
Motivo del estudio: Primer control mamográfico
Antecedentes familiares: Abuela(s)
Terapia hormonal: No
FUM: el mes pasado
Hijos: 3
MAMOGRAFÍA DIGITALIZADA BILATERAL CRÁNEO-CAUDAL Y MEDIO LATERAL OBLÍCUAS
No se observan alteraciones cutáneas ni del pezón.
Las mamas están compuestas por sectores dispersos de densidad fibroglandular (ACR tipo b).
No se visualizan calcificaciones sospechosas de malignidad.
Imagen nodular visualizado parcialmente, con carácter ganglionar, en la región pectoaxilar derecha.
No se cuenta con estudios previos para informe comparativo.
CONCLUSIÓN Y VALORACIÓN:
- Mamografía dentro de los parámetros normales para la edad de la paciente.
- BI-RADS ® 1 (según la ACR).
RECOMENDACIONES:
- Se sugiere correlación con ecografía mamaria y control mamográfico anual.